Edad: 61 años
Indicación: Mastalgia derecha - Control
Antecedentes familiares: Hermana(s)
Tratamiento hormonal: No
FUM: hace 8 años
Número de hijos: 3

MAMOGRAFÍA DIGITAL BILATERAL CRÁNEO-CAUDAL Y MEDIO LATERAL OBLÍCUAS
NO SE OBSERVAN ALTERACIONES CUTÁNEAS NI DEL MAMELÓN.
LAS MAMAS ESTÁN COMPUESTAS POR SECTORES DISPERSOS DE DENSIDAD FIBROGLANDULAR (MAMAS TIPO B).
EN EL CSE, PLANO POSTERIOR DE LA MAMA IZQUIERDA, SE VISUALIZA UNA IMAGEN NODULAR OVALADA, ISODENSA, CIRCUNSCRITA, DE 5 MM DE DIÁMETRO MAYOR, CON CARACTERES DE GANGLIO LINFÁTICO INTRAMAMARIO.
NO SE OBSERVAN CALCIFICACIONES SOSPECHOSAS.
SE EVIDENCIAN CALCIFICACIONES VASCULARES INCIPIENTES Y PUNTIFORMES AISLADAS EN AMBAS MAMAS.
IMÁGENES NODULARES CON CARACTERES GANGLIONARES, EN AMBAS REGIONES PECTOAXILARES.
CONCLUSIÓN:
- IMAGEN NODULAR CON CARÁCTER DE GLI EN MAMA IZQUIERDA.
- CALCIFICACIONES CON CARACTERES BENIGNOS EN AMBAS MAMAS.
- BI-RADS 2 (Según la ACR).
RECOMENDACIONES:
- SE SUGIERE CONTROL MAMOGRÁFICO ANUAL.